Edad: 44 años
Motivo del estudio: Control
Antecedentes familiares: No
Tratamiento hormonal: ACO
Última menstruación: el mes pasado
Hijos: 2

MAMOGRAFÍA DIGITAL BILATERAL CRÁNEO-CAUDAL Y MEDIO LATERAL OBLÍCUAS
NO SE OBSERVAN ALTERACIONES CUTÁNEAS NI DEL MAMELÓN.-
LAS MAMAS SE PRESENTAN HETEROGÉNEAMENTE DENSAS QUE PODRÍA OCULTAR ALGUNOS NÓDULOS PEQUEÑOS (MAMAS TIPO C).-
EN EL CII, PLANO POSTERIOR DE LA MAMA IZQUIERDA, IMPRESIONA UNA OPACIDAD NODULAR OVALADA, ISODENSA Y DE MÁRGENES OSCURECIDOS, DE 10 MM DE DIÁMETRO MAYOR, LA CUAL REQUERIRÁ DE EVALUACIÓN ECOGRÁFICA COMPLEMENTARIA.-
NO SE OBSERVAN  CALCIFICACIONES SOSPECHOSAS.-
IMÁGENES NODULARES CON CARACTERES GANGLIONARES EN AMBAS REGIONES PECTOAXILARES.-
CONCLUSIÓN:
- MAMAS CON ÁREAS DENSAS.-
- OPACIDAD NODULAR DE NATURALEZA A DETERMINAR EN MAMA IZQUIERDA.-
- BI-RADS 0 (Según la ACR). Requerirá de estudio complementario.-
RECOMENDACIONES:
- SE SUGIERE ECOGRAFÍA MAMARIA PARA POSTERIOR RECATEGORIZACIÓN.-